Edad: 62 años
Motivo del estudio: Control
Historia familiar: Tía(s)
Terapia hormonal: No
FUM: hace 7 años
Hijos: 3

MAMOGRAFÍA DIGITALIZADA BILATERAL CRÁNEO-CAUDAL Y MEDIO LATERAL OBLÍCUAS
No se observan alteraciones cutáneas ni del pezón.
Las mamas se presentan heterogéneamente densas que podría ocultar algunos nódulos pequeños (ACR tipo c).
En ambas mamas impresionan algunas opacidades nodulares ovaladas, isodensas y de márgenes oscurecidos, la de mejor delimitación se ubica en el CSE, plano medio de la mama izquierda y mide 6 mm de diámetro mayor.
No se visualizan calcificaciones sospechosas de malignidad.
Se evidencian calcificaciones puntiformes aisladas en ambas mamas.
Imágenes nodulares con caracteres ganglionares en ambas regiones pectoaxilares, algunos parcialmente visualizados.
CONCLUSIÓN Y VALORACIÓN:
- Mamas con áreas densas.
- Opacidades nodulares de naturaleza a determinar en ambas mamas.
- Calcificaciones con caracteres benignos en ambas mamas.
- BI-RADS ® 0 (según la ACR).
RECOMENDACIONES:
- Se sugiere correlación con ecografía mamaria para posterior recategorización